Edad: 51 años
Motivo: Control
Antecedentes familiares: No
Terapia hormonal: No
FUM: hace 3 años
Hijos: 2

MAMOGRAFÍA DIGITALIZADA BILATERAL CRÁNEO-CAUDAL Y MEDIO LATERAL OBLÍCUAS
No se observan alteraciones cutáneas ni del pezón.
Las mamas están compuestas por sectores dispersos de densidad fibroglandular (ACR tipo b).
En el CSE, plano posterior de la mama derecha, impresiona una imagen nodular redondeada, isodensa, circunscrita, de 6 mm de diámetro, con caracteres de ganglio linfático intramamario.
Se evidencian calcificaciones puntiformes aisladas en ambas mamas.
No se visualizan calcificaciones sospechosas de malignidad.
Imágenes nodulares visualizados parcialmente, con caracteres ganglionares, en ambas regiones pectoaxilares.
No se cuenta con estudios previos para informe comparativo.
CONCLUSIÓN Y VALORACIÓN:
- Imagen nodular con carácter de GLI en la mama derecha.
- Calcificaciones con caracteres benignos en ambas mamas.
- BI-RADS ® 2 (según la ACR).
RECOMENDACIONES:
- Se sugiere control anual.